Edad: 53 años
Indicación: Control
Historia familiar: Prima(s)
Terapia hormonal: No
FUM: hace 1 año
Número de hijos: 1
MAMOGRAFÍA DIGITALIZADA BILATERAL CRÁNEO-CAUDAL Y MEDIO LATERAL OBLÍCUAS
No se observan alteraciones cutáneas ni del pezón.
Las mamas están compuestas por sectores dispersos de densidad fibroglandular (ACR tipo b).
En el CSE, plano posterior de la mama derecha, se visualiza una imagen nodular ovalada, isodensa, circunscrita, de 5 mm de diámetro mayor, con caracteres de ganglio linfático intramamario.
No se evidencian calcificaciones sospechosas de malignidad.
Imágenes nodulares con caracteres ganglionares en la región pectoaxilar izquierda.
Sin cambios significativos con respecto a mamografía anterior.
Ecografía mamaria previa informa mamas ecográficamente normales.
CONCLUSIÓN:
- Imagen nodular con carácter de GLI en la mama derecha.
- BI-RADS ® 2 (según la ACR).
RECOMENDACIONES:
- Se sugiere control mamográfico anual.